Edad: 41 años
Indicación: Control
Antecedentes familiares: No
Terapia hormonal: Si
Última menstruación: este mes
Hijos: 0

MAMOGRAFÍA DIGITALIZADA BILATERAL CRÁNEO-CAUDAL Y MEDIO LATERAL OBLÍCUAS
No se observan alteraciones cutáneas ni del pezón.
Las mamas se presentan heterogéneamente densas que podrían ocultar algunos nódulos pequeños (ACR tipo c).
En el plano medio de la mama derecha, impresionan dos áreas de asimetrías focales, una en la unión de cuadrantes superiores, y la otra, en el CII, las cuales podrían corresponder a áreas de mayor confluencia estromal y requerirán de evaluación complementaria.
Se evidencia una calcificación redondeada aislada en la mama derecha.
No se visualizan calcificaciones sospechosas de malignidad.
Las regiones pectoaxilares abarcadas se presentan libres.
No se cuenta con estudios anteriores para informe comparativo.
CONCLUSIÓN Y VALORACIÓN:
- Mamas con áreas densas.
- Asimetrías focales en mama derecha.
-Calcificación con carácter benigno en la mama derecha.
- BI-RADS ® 0 (según la ACR).
RECOMENDACIONES:
- Se sugiere ecografía mamaria para posterior recategorización.